Edad: 61 años
Motivo del estudio: Control
Antecedentes familiares: Madre
Tratamiento hormonal: No
Última menstruación: hace 15 años
Número de hijos: 5

MAMOGRAFÍA DIGITALIZADA BILATERAL CRÁNEO-CAUDAL Y MEDIO LATERAL OBLÍCUAS
No se observan alteraciones cutáneas ni del pezón.
Las mamas están compuestas por sectores dispersos de densidad fibroglandular (ACR tipo b).
En el CSE, plano medio de la mama izquierda, impresiona un área de asimetría focal, ya delimitada en mamografía anterior y la cual podría corresponder a mayor superposición estromal y no presenta cambios significativos.
Se evidencian calcificaciones vasculares incipientes y puntiformes aisladas en ambas mamas.
No se visualizan calcificaciones sospechosas de malignidad.
Imágenes nodulares con caracteres ganglionares en ambas regiones pectoaxilares.
CONCLUSIÓN:
- Área de asimetría focal en mama izquierda, estable.
- Calcificaciones con caracteres benignos en ambas mamas.
- BI-RADS ® 2 (según la ACR).
RECOMENDACIONES:
- Se sugiere correlación con ecografía mamaria y control mamográfico anual.